EDAD: 40 años
MOTIVO: Control
HISTORIA FAMILIAR: No
TRATAMIENTO HORMONAL: No
NÚMERO DE HIJOS: 1
MAMOGRAFÍA DIGITALIZADA BILATERAL CRÁNEO-CAUDAL Y MEDIO LATERAL OBLÍCUAS
No se observan alteraciones cutáneas ni del pezón.
Las mamas se presentan heterogéneamente densas que podría ocultar algunos nódulos pequeños (ACR tipo c).
No se visualizan calcificaciones sospechosas de malignidad.
Se evidencia una calcificación anular en la mama izquierda.
Imagen nodular visualizado parcialmente, con carácter ganglionar, en la región pectoaxilar izquierda.
No se cuenta con estudios previos para informe comparativo.
CONCLUSIÓN Y VALORACIÓN:
- Mamas con áreas densas.
- Calcificación con carácter benigno en la mama izquierda.
- BI-RADS ® 2 (según la ACR).
RECOMENDACIONES:
- Se sugiere correlación con ecografía mamaria debido al patrón mamográfico.